Edad: 43 años
Indicación: Formación quística en mama izquierda por ecografía
Historia familiar: No
Tratamiento hormonal: No
Última menstruación: este mes
Hijos: 3

MAMOGRAFÍA DIGITALIZADA BILATERAL CRÁNEO-CAUDAL Y MEDIO LATERAL OBLÍCUAS
Las mamas se presentan heterogéneamente densas que podría ocultar algunos nódulos pequeños (ACR tipo c).
En el CII, plano medio de la mama izquierda, llama la atención un área de asimetría focal, de aspecto irregular, no delimitada en mamografía anterior, asociada a un ligero engrosamiento periareolar.
Se evidencian calcificaciones puntiformes difusas en ambas mamas.
No se visualizan calcificaciones sospechosas de malignidad.
Imágenes nodulares con caracteres ganglionares en ambas regiones pectoaxilares, el del lado izquierdo visualizado parcialmente, y el cual impresiona aumentado de densidad y de morfología alterada.
CONCLUSIÓN Y VALORACIÓN:
- Mamas con áreas densas.
- Área de asimetría focal en mama izquierda.
- Calcificaciones difusas en ambas mamas.
- Adenopatía pectoaxilar izquierda.
Última ecografía mamaria con la que contamos informa quiste simple en mama izquierda.
- BI-RADS ® 4 (según la ACR).
RECOMENDACIONES:
- Se sugiere correlación con ecografía mamaria actualizada y caracterización histológica del hallazgo, si no hubiere contraindicación clínica.